Edad: 47 años
Indicación: Primer control mamográfico
Antecedentes familiares: Tía(s)
Tratamiento hormonal: No
Última menstruación: el mes pasado
MAMOGRAFÍA DIGITALIZADA BILATERAL CRÁNEO-CAUDAL Y MEDIO LATERAL OBLÍCUAS
No se observan alteraciones cutáneas ni del pezón.
Las mamas se presentan heterogéneamente densas que podría ocultar algunos nódulos pequeños (mamas tipo c).
En ambas mamas se visualizan varias imágenes nodulares ovaladas, isodensas, algunas circunscritas y otras de márgenes oscurecidos, que miden entre 5 y 14 mm de diámetro mayor, la de mayor tamaño se ubica en el CSE, plano medio de la mama izquierda.
No se observan calcificaciones sospechosas.
Se evidencian calcificaciones puntiformes aisladas en ambas mamas.
Imágenes nodulares con caracteres ganglionares en ambas regiones pectoaxilares, algunos parcialmente visualizados.
CONCLUSIÓN:
- Mamas con áreas densas.
- Imágenes nodulares de naturaleza a determinar en ambas mamas.
- Calcificaciones con caracteres benignos en ambas mamas.
- Bi-rads 0 (según la ACR). Requerirá de estudio complementario.
RECOMENDACIONES:
- Se sugiere ecografía mamaria para posterior recategorización.